Edad: 59 años
Motivo del estudio: Control
Historia familiar: No
Terapia hormonal: No
FUM: hace 10 años
Número de hijos: 3
MAMOGRAFÍA DIGITALIZADA BILATERAL CRÁNEO-CAUDAL Y MEDIO LATERAL OBLÍCUAS
No se observan alteraciones cutáneas ni del pezón.
Las mamas están compuestas por sectores dispersos de densidad fibroglandular (ACR tipo b).
En el CSE, plano posterior de la mama derecha, se visualiza una pequeña imagen nodular redondeada, isodensa, circunscrita, de 3 mm de diámetro, con caracteres de ganglio linfático intramamario.
Se evidencian calcificaciones vasculares incipientes, redondeadas y puntiformes aisladas en ambas mamas.
No se visualizan calcificaciones sospechosas de malignidad.
Imágenes nodulares con caracteres ganglionares, en ambas regiones pectoaxilares.
Sin cambios significativos con respecto a mamografía anterior.
CONCLUSIÓN Y VALORACIÓN:
- Imagen nodular con carácter de GLI en la mama derecha.
- Calcificaciones con caracteres benignos en ambas mamas.
- BI-RADS ® 2 (según la ACR).
RECOMENDACIONES:
- Se sugiere control anual.